Edad: 52 años
Motivo: Control
Historia familiar: No
Terapia hormonal: No
FUM: hace 11 años
Número de hijos: 6
MAMOGRAFÍA DIGITAL BILATERAL CRÁNEO-CAUDAL Y MEDIO LATERAL OBLÍCUAS
NO SE OBSERVAN ALTERACIONES CUTÁNEAS NI DEL MAMELÓN.
LAS MAMAS ESTÁN COMPUESTAS POR TEJIDO ADIPOSO CASI EN SU TOTALIDAD (MAMAS TIPO A).
NO SE OBSERVAN CALCIFICACIONES SOSPECHOSAS.
SE EVIDENCIAN CALCIFICACIONES VASCULARES INCIPIENTES EN AMBAS MAMAS.
LAS REGIONES PECTOAXILARES ABARCADAS SE PRESENTAN LIBRES.
AMBAS REGIONES PECTOAXILARES PROMINENTES, A EXPENSAS DE TEJIDO ADIPOSO.
CONCLUSIÓN:
- CALCIFICACIONES CON CARACTERES BENIGNOS EN AMBAS MAMAS.
- BI-RADS 2 (Según la ACR).
RECOMENDACIONES:
- SE SUGIERE CONTROL MAMOGRÁFICO ANUAL.